EDAD: 43 años
INDICACIÓN: Control
HISTORIA FAMILIAR: Abuela(s)
TRATAMIENTO HORMONAL: No
FUM: este mes
NÚMERO DE HIJOS: 3
MAMOGRAFÍA DIGITALIZADA BILATERAL CRÁNEO-CAUDAL Y MEDIO LATERAL OBLÍCUAS
No se observan alteraciones cutáneas ni del pezón.
Las mamas se presentan heterogéneamente densas que podría ocultar algunos nódulos pequeños (ACR tipo c).
En ambas mamas impresionan algunas opacidades nodulares ovaladas, isodensas y de márgenes oscurecidos, que miden entre 4 y 6 mm de diámetro mayor, no descritas en mamografía anterior, donde al menos dos de ellas, ubicadas en el CSE, plano posterior de la mama derecha, son compatibles con ganglios linfáticos intramamarios.
Se evidencian calcificaciones redondeadas aisladas en ambas mamas.
No se visualizan calcificaciones sospechosas de malignidad.
Imágenes nodulares con caracteres ganglionares, en ambas regiones pectoaxilares.
CONCLUSIÓN Y VALORACIÓN:
- Mamas con áreas densas.
- Opacidades nodulares, de naturaleza a determinar, en ambas mamas.
- Calcificaciones con caracteres benignos en ambas mamas.
- BI-RADS ® 0 (según la ACR). Requerirá de estudio complementario.
RECOMENDACIONES:
- Se sugiere correlación con ecografía mamaria para posterior recategorización.